Edad: 61 años
Motivo del estudio: Control
Historia familiar: Prima(s)
Tratamiento hormonal: No
Última menstruación: hace 13 años
Número de hijos: 8

MAMOGRAFÍA DIGITALIZADA BILATERAL CRÁNEO-CAUDAL Y MEDIO LATERAL OBLÍCUAS
No se observan alteraciones cutáneas ni del pezón.
Las mamas están compuestas por sectores dispersos de densidad fibroglandular (ACR tipo b).
En la región retroareolar de la mama derecha, se observa una opacidad nodular ovalada, isodensa y de margen oscurecido, de 10 mm de diámetro mayor, no descrita en mamografía anterior (¿dilatación ductal?).
Se evidencian calcificaciones vasculares y puntiformes aisladas en ambas mamas.
No se visualizan calcificaciones sospechosas de malignidad.
Imágenes nodulares con caracteres ganglionares en ambas regiones pectoaxilares.
En ambas regiones pectoaxilares impresiona estroma mamario, compatible con mama supernumeraria.
CONCLUSIÓN Y VALORACIÓN:
- Opacidad nodular retroareolar derecha, de etiología a determinar.
- Calcificaciones con caracteres benignos en ambas mamas.
- Imagen sugerente de mama axilar bilateral.
- BI-RADS ® 0 (según la ACR). Requerirá de estudio complementario.
RECOMENDACIONES:
- Se sugiere correlación con ecografía mamaria para posterior recategorización.